Edad: 42 años
Indicación: Mamas con prótesis - Control
Historia familiar: No
Tratamiento hormonal: No
FUM: este mes
Hijos: 3
MAMOGRAFÍA DIGITALIZADA BILATERAL CRÁNEO-CAUDAL Y MEDIO LATERAL OBLÍCUAS Y TÉCNICA DE EKLUND EN INCIDENCIAS CC
Mamas con prótesis de ubicación retropectoral.
Las mamas se presentan heterogéneamente densas que podría ocultar algunos nódulos pequeños (ACR tipo c).
Los implantes se presentan íntegros, sin deformaciones ni desplazamientos.
Se evidencian calcificaciones redondeadas aisladas en ambas mamas.
No se observan calcificaciones sospechosas de malignidad.
Imagen nodular con carácter ganglionar en la región pectoaxilar derecha.
Sin cambios significativos con respecto a mamografía anterior.
CONCLUSIÓN Y VALORACIÓN:
-   Mamas con prótesis.
-   Mamas con áreas densas.
-   Calcificaciones con caracteres benignos en ambas mamas.
-   BI-RADS ® 2 (según la ACR).
RECOMENDACIONES:
- Se sugiere correlación con ecografía mamaria y control mamográfico anual.